Edad: 59 años
Indicación: Primer control mamográfico
Antecedentes familiares: Hermana(s)
Terapia hormonal: No
Última menstruación: hace más de 1 año
Hijos: 2

MAMOGRAFÍA DIGITALIZADA BILATERAL CRÁNEO-CAUDAL Y MEDIO LATERAL OBLÍCUAS
No se observan alteraciones cutáneas.
Las mamas se presentan heterogéneamente densas que podría ocultar algunos nódulos pequeños (ACR tipo c).
Se evidencian calcificaciones puntiformes aisladas en ambas mamas.
No se visualizan calcificaciones sospechosas de malignidad.
Imágenes nodulares con caracteres ganglionares, en ambas regiones pectoaxilares.
No se cuenta con mamografía previa para informe comparativo.
Ecografía mamaria con la que contamos informa mamas de aspecto heterogéneo, tejido fibroglandular muy denso.
CONCLUSIÓN Y VALORACIÓN:
- Mamas con áreas densas.
- Calcificaciones con caracteres benignos en ambas mamas.
- BI-RADS ® 2 (según la ACR).
RECOMENDACIONES:
- Se sugiere control anual.